Edad: 56 años
Indicación: Papiloma intraductal en mama derecha - Control
Historia familiar: Tía(s)
Tratamiento hormonal: T4
FUM: hace 7 años
Número de hijos: 2

MAMOGRAFÍA DIGITAL BILATERAL CRÁNEO-CAUDAL Y MEDIO LATERAL OBLÍCUAS
LAS MAMAS ESTÁN COMPUESTAS POR SECTORES DISPERSOS DE DENSIDAD FIBROGLANDULAR (MAMAS TIPO B).
NO SE OBSERVAN CALCIFICACIONES SOSPECHOSAS.
SE VISUALIZAN CALCIFICACIONES PUNTIFORMES AISLADAS EN AMBAS MAMAS.
IMÁGENES NODULARES CON CARACTERES GANGLIONARES EN AMBAS REGIONES PECTOAXILARES.
SIN CAMBIOS SIGNIFICATIVOS CON RESPECTO A MAMOGRAFÍA ANTERIOR REALIZADA EN FECHA 29-08-19.
ECOGRAFÍA MAMARIA DE FECHA 29-08-19 INFORMA ESTUDIO NEGATIVO.
CONCLUSIÓN:
- CALCIFICACIONES CON CARACTERES BENIGNOS EN AMBAS MAMAS.
PACIENTE CON ANTECEDENTE DE PAPILOMA INTRADUCTAL EN MAMA DERECHA, SEGÚN BIOPSIA PRACTICADA EL 09-01-20.
- BI-RADS 2 (Según la ACR).
RECOMENDACIONES:
- SE SUGIERE CORRELACIÓN CON ECOGRAFÍA MAMARIA ACTUALIZADA Y CONTROL MAMOGRÁFICO ANUAL.